EDAD: 59 años
INDICACIÓN: Control
ANTECEDENTES FAMILIARES: No
TERAPIA HORMONAL: No
ÚLTIMA MENSTRUACIÓN: el mes pasado
HIJOS: 4

MAMOGRAFÍA DIGITALIZADA BILATERAL CRÁNEO-CAUDAL Y MEDIO LATERAL OBLÍCUAS
No se observan alteraciones cutáneas ni del pezón.
Las mamas se presentan heterogéneamente densas que podría ocultar algunos nódulos pequeños (ACR tipo c).
En la incidencia MLO, región superior, plano posterior de la mama izquierda, impresiona un área de asimetría, la cual requerirá de evaluación complementaria.
No se visualizan calcificaciones sospechosas de malignidad.
Se evidencian calcificaciones vasculares incipientes en ambas mamas.
Imagen nodular visualizado parcialmente, con carácter ganglionar, en la región pectoaxilar izquierda.
No se cuenta con estudios previos para informe comparativo.
CONCLUSIÓN Y VALORACIÓN:
- Mamas con áreas densas.
- Área de asimetría en la mama izquierda.
- Calcificaciones con caracteres benignos en ambas mamas.
- BI-RADS ® 0 (según la ACR).
RECOMENDACIONES:
- Se sugiere ecografía mamaria para posterior recategorización.